EDAD: 55 años
MOTIVO: Control
HISTORIA FAMILIAR: No
TERAPIA HORMONAL: No
ÚLTIMA MENSTRUACIÓN: hace 3 años
NÚMERO DE HIJOS: 3
MAMOGRAFÍA DIGITAL BILATERAL CRÁNEO-CAUDAL Y MEDIO LATERAL OBLÍCUAS
NO SE OBSERVAN ALTERACIONES CUTÁNEAS NI DEL MAMELÓN.
LAS MAMAS ESTÁN COMPUESTAS POR SECTORES DISPERSOS DE DENSIDAD FIBROGLANDULAR (TIPO B).
EN LA INCIDENCIA CC, REGIÓN RETROAREOLAR, PLANO ANTERIOR DE LA MAMA DERECHA, IMPRESIONA UNA IMAGEN NODULAR OVALADA, ISODENSA Y DE MÁRGENES OSCURECIDOS, DE 5 MM DE DIÁMETRO MAYOR (GANGLIO LINFÁTICO INTRAMAMARIO?).
NO SE OBSERVAN CALCIFICACIONES SOSPECHOSAS.
IMÁGENES NODULARES CON CARACTERES GANGLIONARES EN AMBAS REGIONES PECTOAXILARES.
CONCLUSIÓN:
- IMAGEN NODULAR DE NATURALEZA A DETERMINAR EN MAMA DERECHA.
- BI-RADS 0 (Según la ACR). Requerirá de estudio complementario.
RECOMENDACIONES:
- SE SUGIERE ECOGRAFÍA MAMARIA PARA POSTERIOR RECATEGORIZACIÓN.